EDAD: 42 años
MOTIVO DEL ESTUDIO: Control
ANTECEDENTES FAMILIARES: No
TRATAMIENTO HORMONAL: No
NÚMERO DE HIJOS: 1
MAMOGRAFÍA DIGITALIZADA BILATERAL CRÁNEO-CAUDAL Y MEDIO LATERAL OBLÍCUAS
No se observan alteraciones cutáneas ni del pezón.
Las mamas se presentan heterogéneamente densas que podría ocultar algunos nódulos pequeños (ACR tipo c).
En ambas mamas impresionan algunas opacidades nodulares ovaladas, isodensas y de márgenes oscurecidos, que miden entre 3 y 6 mm de diámetro mayor, una de ellas, ubicada en la mama izquierda, ya delimitada en mamografía anterior.
No se evidencian calcificaciones sospechosas de malignidad.
Imágenes nodulares visualizados parcialmente, con caracteres ganglionares, en ambas regiones pectoaxilares.
CONCLUSIÓN Y VALORACIÓN:
- Mamas con áreas densas.
- Opacidades nodulares de naturaleza a determinar en ambas mamas.
- BI-RADS ® 0 (según la ACR).
RECOMENDACIONES:
- Se sugiere correlación con ecografía mamaria para posterior recategorización.